Edad: 63 años
Motivo: Control
Antecedentes familiares: No
Terapia hormonal: No
FUM: hace 22 años
Hijos: 0
MAMOGRAFÍA DIGITALIZADA BILATERAL CRÁNEO-CAUDAL Y MEDIO LATERAL OBLÍCUAS
No se observan alteraciones cutáneas ni del pezón.
Las mamas están compuestas por sectores dispersos de densidad fibroglandular (tipo b).
En el CSE, plano posterior de la mama izquierda, se visualiza una imagen nodular ovalada, isodensa, circunscrita, de 8 mm de diámetro mayor, ya visualizada en mamografía anterior.
En la unión de cuadrantes externos, plano medio de la mama derecha, impresiona una opacidad nodular ovalada, isodensa, circunscrita, de 10 mm de diámetro mayor, la cual, según la ectoscopía, correspondería a nevus cutáneo.
No se observan calcificaciones sospechosas.
Se evidencian calcificaciones vasculares incipientes y redondeadas aisladas en ambas mamas.
En la región pectoaxilar izquierda, impresiona estroma mamario escaso, compatible con mama supernumeraria Tipo IV (clasificación de Kajava).
Imágenes nodulares con caracteres ganglionares en ambas regiones pectoaxilares, el del lado izquierdo parcialmente visualizado.
CONCLUSIÓN:
- Imagen nodular de naturaleza a determinar en la mama izquierda.
- Calcificaciones con caracteres benignos en ambas mamas.
- Imagen sugerente de mama axilar izquierda.
- Bi-rads 0 (según la ACR). Requerirá de estudio complementario.
RECOMENDACIONES:
- Se sugiere ecografía mamaria para posterior recategorización.